Edad: 41 años
Motivo: Cx de mama derecha y de mama axilar bilateral - Control
Antecedentes familiares: No
Terapia hormonal: No
Última menstruación: hace 3 años
Hijos: 4

MAMOGRAFÍA DIGITAL BILATERAL CRÁNEO-CAUDAL Y MEDIO LATERAL OBLÍCUAS
LAS MAMAS SE PRESENTAN HETEROGÉNEAMENTE DENSAS QUE PODRÍA OCULTAR ALGUNOS NÓDULOS PEQUEÑOS (MAMAS TIPO C).-
SE OBSERVAN CALCIFICACIONES PUNTIFORMES AISLADAS EN AMBAS MAMAS.
EN EL CSE, PLANO POSTERIOR DE LA MAMA IZQUIERDA, SE VISUALIZAN CALCIFICACIONES CON TENDENCIA A LA AGRUPACIÓN, LAS CUALES NO PRESENTAN CAMBIOS EN RELACIÓN A ESTUDIO SIMILAR DE FECHA 20-07-18.-
EN AMBAS REGIONES PECTOAXILARES SE EVIDENCIA RETRACCIÓN CUTÁNEA, A CORRELACIONAR CON ANTECEDENTE QUIRÚRGICO DE LA PACIENTE E IMÁGENES NODULARES CON CARACTERES GANGLIONARES DE ASPECTO HABITUAL.-
CONCLUSIÓN:
- MAMAS CON ÁREAS DENSAS.-
- CALCIFICACIONES CON TENDENCIA A LA AGRUPACIÓN Y SIN CAMBIOS, EN LA MAMA IZQUIERDA.-
RESONANCIA MAGNÉTICA DE FECHA 10-08-18 INFORMA DILATACIONES DUCTALES BILATERALES (BI-RADS 2).
RECOMENDACIONES:
- SE SUGIERE CORRELACIÓN CON ECOGRAFÍA MAMARIA DEBIDO AL PATRÓN MAMOGRÁFICO E INCIDENCIAS CON MAGNIFICACIÓN DE LA MAMA IZQUIERDA SEGÚN CRITERIO DEL MÉDICO TRATANTE.-